Edad: 51 años
Motivo del estudio: Control
Historia familiar: Tía(s)
Tratamiento hormonal: ACO
Hijos: 0

MAMOGRAFÍA DIGITALIZADA BILATERAL CRÁNEO-CAUDAL Y MEDIO LATERAL OBLÍCUAS
No se observan alteraciones cutáneas ni del pezón.
Las mamas se presentan heterogéneamente densas, que podría ocultar algunos nódulos pequeños (mamas tipo c).
En ambas mamas se visualizan algunas imágenes nodulares ovaladas, isodensas y de márgenes oscurecidos, las de mejor delimitación y mayor tamaño se ubican en el CSE, plano medio de ambas mamas, la del lado derecho mide 17 mm y la del izquierdo mide 20 mm de diámetro mayor.
No se observan calcificaciones sospechosas.
Se visualizan calcificaciones aisladas, con caracteres de benignidad, en ambas mamas.
Imágenes nodulares con caracteres ganglionares en ambas regiones pectoaxilares.
CONCLUSIÓN:
- Imágenes nodulares de naturaleza a determinar en ambas mamas.
- Calcificaciones con caracteres benignos en ambas mamas.
- Bi-rads 0 (según la ACR). Requerirá de estudio complementario.
RECOMENDACIONES:
- Se sugiere ecografía mamaria para posterior recategorización.